Edad: 47 años
Indicación: Control
Historia familiar: No
Tratamiento hormonal: No
Última menstruación: este mes
Hijos: 1
MAMOGRAFÍA DIGITALIZADA BILATERAL CRÁNEO-CAUDAL Y MEDIO LATERAL OBLÍCUAS
NO SE OBSERVAN ALTERACIONES CUTÁNEAS NI DEL PEZÓN.
LAS MAMAS SE PRESENTAN HETEROGÉNEAMENTE DENSAS QUE PODRÍAN OCULTAR ALGUNOS NÓDULOS PEQUEÑOS, OBSERVÁNDOSE MAYOR CONFLUENCIA ESTROMAL EN AMBOS CUADRANTES SUPEROEXTERNOS (MAMAS TIPO C).
NO SE OBSERVAN CALCIFICACIONES SOSPECHOSAS.
SE VISUALIZAN CALCIFICACIONES PUNTIFORMES AISLADAS EN AMBAS MAMAS.
IMÁGENES NODULARES CON CARACTERES GANGLIONARES EN AMBAS REGIONES PECTOAXILARES.
CONCLUSIÓN:
- MAMAS CON ÁREAS DENSAS.
- CALCIFICACIONES CON CARACTERES BENIGNOS EN AMBAS MAMAS.
- BI-RADS 2 (Según la ACR).
RECOMENDACIONES:
- SE SUGIERE CORRELACIÓN CON ECOGRAFÍA MAMARIA DEBIDO AL PATRÓN MAMOGRÁFICO.